Edad: 61 años
Indicación: Control
Antecedentes familiares: No
Terapia hormonal: No
Última menstruación: hace 7 años
Número de hijos: 0

MAMOGRAFÍA DIGITALIZADA BILATERAL CRÁNEO-CAUDAL Y MEDIO LATERAL OBLÍCUAS
No se observan alteraciones cutáneas ni del pezón.
Las mamas están compuestas por tejido adiposo casi en su totalidad (ACR tipo a).
En el CSE, plano medio de la mama derecha, se visualiza una pequeña imagen nodular redondeadas, isodensa, circunscripta, de 5 mm de diámetro, con caracteres de ganglio linfático intramamario.
No se visualizan calcificaciones sospechosas de malignidad.
Se evidencian calcificaciones puntiformes aisladas en ambas mamas.
Imágenes nodulares visualizados parcialmente, con caracteres ganglionares, en ambas regiones pectoaxilares.
Sin cambios significativos con respecto a mamografías anteriores.
CONCLUSIÓN Y VALORACIÓN:
- Imagen nodular con carácter de GLI en mama derecha.
- Calcificaciones con caracteres benignos en ambas mamas.
- BI-RADS ® 2 (según la ACR).
RECOMENDACIONES:
- Se sugiere control mamográfico anual.